Edad: 67 años
Motivo del estudio: Paciente refiere cirugía de mama izquierda por nódulo
Antecedentes familiares: Tía(s)
Tratamiento hormonal: T4
Última menstruación: hace 15 años
Número de hijos: 3
MAMOGRAFÍA DIGITALIZADA BILATERAL CRÁNEO-CAUDAL Y MEDIO LATERAL OBLÍCUAS
No se observan alteraciones cutáneas ni del pezón.
Las mamas están compuestas por sectores dispersos de densidad fibroglandular (mamas tipo b).
En el CSE, plano medio de la mama izquierda, impresiona un área de asimetría focal, ya visualiza en mamografía anterior y la cual requerirá de evaluación complementaria.
No se observan calcificaciones sospechosas.
Se evidencian calcificaciones puntiformes aisladas en ambas mamas.
Imágenes nodulares con caracteres ganglionares, en ambas regiones pectoaxilares.
CONCLUSIÓN:
- Área de asimetría focal en mama izquierda, sin cambios.
- Calcificaciones con caracteres benignos en ambas mamas.
- Bi-rads 2 (según la ACR).
RECOMENDACIONES:
- Se sugiere correlación con ecografía mamaria y control mamográfico anual.